Edad: 42 años
Motivo: Primer control mamográfico
Historia familiar: No
Terapia hormonal: No
Última menstruación: este mes
Número de hijos: 2

MAMOGRAFÍA DIGITALIZADA BILATERAL CRÁNEO-CAUDAL Y MEDIO LATERAL OBLÍCUAS
No se observan alteraciones cutáneas ni del pezón.
Las mamas se presentan heterogéneamente densas que podría ocultar algunos nódulos pequeños (ACR tipo c).
En ambas incidencias MLO, región superior, plano posterior, se visualizan dos imágenes nodulares ovaladas, isodensas, circunscritas, la del lado derecho de 6 mm y la del izquierdo de 5 mm de diámetro mayor, con caracteres de ganglios linfáticos intramamarios.
Se evidencian calcificaciones puntiformes aisladas en ambas mamas.
No se visualizan calcificaciones sospechosas de malignidad.
Imágenes nodulares con caracteres ganglionares en ambas regiones pectoaxilares.
No se cuenta con estudios previos para informe comparativo.
CONCLUSIÓN Y VALORACIÓN:
- Mamas con áreas densas.
- Imágenes nodulares con caracteres de GLI en ambas mamas.
- Calcificaciones con caracteres benignos en ambas mamas.
- BI-RADS ® 2 (según la ACR).
RECOMENDACIONES:
- Se sugiere correlación con ecografía mamaria debido al patrón mamográfico.